Edad: 73 años
Motivo del estudio: Control
Historia familiar: Hermana(s)
Tratamiento hormonal: No
Última menstruación: hace 20 años
Hijos: 2
MAMOGRAFÍA DIGITAL BILATERAL CRÁNEO-CAUDAL Y MEDIO LATERAL OBLÍCUAS
LAS MAMAS ESTÁN COMPUESTAS POR TEJIDO ADIPOSO CASI EN SU TOTALIDAD (TIPO A).
EN LA REGIÓN RETROAREOLAR, PLANO ANTERIOR DE LA MAMA IZQUIERDA, SE OBSERVA RETRACCIÓN Y ENGROSAMIENTO CUTÁNEO, CON UNA LIGERA DISTORSIÓN DE LA ARQUITECTURA PARENQUIMATOSA A ESE NIVEL, A CORRELACIONAR CON ANTECEDENTE DE LA PACIENTE.
EN EL CII, PLANO POSTERIOR DE LA MAMA DERECHA, SE VISUALIZA UNA IMAGEN NODULAR REDONDEADA, DE CONTENIDO ADIPOSO, CIRCUNSCRITA Y DE PAREDES PARCIALMENTE CALCIFICADAS, DE 4 MM DE DIÁMETRO, COMPATIBLE CON QUISTE OLEOSO.
SE EVIDENCIAN CALCIFICACIONES VASCULARES, LINEALES GRUESAS, ANULARES Y PUNTIFORMES AISLADAS EN AMBAS MAMAS.-
IMÁGENES NODULARES CON CARACTERES GANGLIONARES, EN AMBAS REGIONES PECTOAXILARES.-
CONCLUSIÓN:
- IMAGEN NODULAR CON CARÁCTER DE QUISTE OLEOSO EN MAMA DERECHA.-
- CALCIFICACIONES CON CARACTERES BENIGNOS EN AMBAS MAMAS.-
- BI-RADS 2 (Según la ACR).-
RECOMENDACIONES:
- SE SUGIERE CONTROL ANUAL.